EDAD: 42 años
INDICACIÓN: Control
HISTORIA FAMILIAR: No
TRATAMIENTO HORMONAL: No
FUM: este mes
HIJOS: 2

MAMOGRAFÍA DIGITALIZADA BILATERAL CRÁNEO-CAUDAL Y MEDIO LATERAL OBLÍCUAS
No se observan alteraciones cutáneas ni del pezón.
Las mamas están compuestas por sectores dispersos de densidad fibroglandular (ACR tipo b).
No se visualizan calcificaciones sospechosas de malignidad.
Las regiones pectoaxilares abarcadas se presentan libres.
Sin cambios significativos con respecto a mamografía anterior.
CONCLUSIÓN:
- Mamografía dentro de los parámetros normales para la edad de la paciente.
- BI-RADS ® 1 (según la ACR).
RECOMENDACIONES:
- Se sugiere correlación con ecografía mamaria y control mamográfico anual.